Edad: 60 años
Motivo: Control
Antecedentes familiares: No
Terapia hormonal: No
Última menstruación: hace 10 años
Hijos: 3
MAMOGRAFÍA DIGITAL BILATERAL CRÁNEO-CAUDAL Y MEDIO LATERAL OBLÍCUAS
NO SE OBSERVAN ALTERACIONES CUTÁNEAS NI DEL MAMELÓN.
LAS MAMAS ESTÁN COMPUESTAS POR SECTORES DISPERSOS DE DENSIDAD FIBROGLANDULAR, OBSERVÁNDOSE MAYOR CONFLUENCIA ESTROMAL EN AMBAS REGIONES RETROAREOLARES (TIPO B).
NO SE OBSERVAN CALCIFICACIONES SOSPECHOSAS.
IMÁGENES NODULARES CON CARACTERES GANGLIONARES EN AMBAS REGIONES PECTOAXILARES, LA DEL LADO DERECHO PARCIALMENTE VISUALIZADA.
SIN CAMBIOS SIGNIFICATIVOS CON RESPECTO A MAMOGRAFÍAS ANTERIORES REALIZADAS EN EL 2015, 2017 Y 2018.
CONCLUSIÓN:
- MAMOGRAFÍA DENTRO DE LOS PARÁMETROS NORMALES PARA LA EDAD DE LA PACIENTE.
- BI-RADS 1 (Según la ACR).
RECOMENDACIONES:
- SE SUGIERE CONTROLES HABITUALES.